Edad: 50 años
Motivo del estudio: Control
Historia familiar: No
Terapia hormonal: No
Última menstruación: hace 1 año
Número de hijos: 2

MAMOGRAFÍA DIGITALIZADA BILATERAL CRÁNEO-CAUDAL Y MEDIO LATERAL OBLÍCUAS
No se observan alteraciones cutáneas ni del pezón.
Las mamas son muy densas, lo que disminuye la sensibilidad mamográfica (ACR tipo d).
No se visualizan calcificaciones sospechosas de malignidad.
Se evidencian calcificaciones puntiformes aisladas en ambas mamas.
Imagen nodular visualizado parcialmente, con carácter ganglionar, en la región pectoaxilar derecha.
Sin cambios significativos con respecto a mamografía anterior.
CONCLUSIÓN:
- Mamas densas.
- Calcificaciones con caracteres benignos en ambas mamas.
- BI-RADS ® 2 (según la ACR).
RECOMENDACIONES:
- Se sugiere ecografía mamaria debido al patrón mamográfico.